Edad: 41 años
Motivo del estudio: Primer control mamográfico
Historia familiar: No
Tratamiento hormonal: ACI
Última menstruación: este mes
Número de hijos: 3

MAMOGRAFÍA DIGITAL BILATERAL CRÁNEO-CAUDAL Y MEDIO LATERAL OBLÍCUAS
No se observan alteraciones cutáneas ni del pezón.
Las mamas se presentan heterogéneamente densas que podrían ocultar algunos nódulos pequeños (ACR tipo c).
No se visualizan calcificaciones sospechosas de malignidad.
Se evidencia una calcificación grosera en la mama derecha.
Imágenes nodulares con caracteres ganglionares en la región pectoaxilar izquierda.
No se cuenta con estudios previos para informe comparativo.
IMPRESIÓN DIAGNÓSTICA Y VALORACIÓN:
- Mamas con áreas densas.
- Calcificación con carácter benigno en la mama derecha.
- BI-RADS ® 2 (según la ACR).
RECOMENDACIONES:
- Se sugiere correlación con ecografía mamaria debido al patrón mamográfico.